Edad: 64 años
Motivo: Control
Historia familiar: Tía(s)
Terapia hormonal: No
Última menstruación: hace 19 años
Hijos: 2

MAMOGRAFÍA DIGITALIZADA BILATERAL CRÁNEO-CAUDAL Y MEDIO LATERAL OBLÍCUAS
No se observan alteraciones cutáneas. Impresiona pezón umbilicado bilateral.
Las mamas están compuestas por tejido adiposo casi en su totalidad (mamas tipo a).
No se observan calcificaciones sospechosas.
Se evidencian calcificaciones vasculares incipientes, algunas lineales gruesas y redondeadas aisladas en ambas mamas.
Imagen nodular con carácter ganglionar en la región pectoaxilar izquierda.
CONCLUSIÓN:
- Calcificaciones con caracteres benignos en ambas mamas.
- Bi-rads 2 (según la ACR).
RECOMENDACIONES:
- Se sugiere control mamográfico anual.